Edad: 37 años
Indicación: Primer control mamográfico
Antecedentes familiares: Prima(s)
Terapia hormonal: No
FUM: este mes
Hijos: 0
MAMOGRAFÍA DIGITALIZADA BILATERAL CRÁNEO-CAUDAL Y MEDIO LATERAL OBLÍCUAS
NO SE OBSERVAN ALTERACIONES CUTÁNEAS NI DEL PEZÓN.
LAS MAMAS ESTÁN COMPUESTAS POR TEJIDO ADIPOSO CASI EN SU TOTALIDAD (MAMAS TIPO A).
NO SE OBSERVAN CALCIFICACIONES SOSPECHOSAS.
SE EVIDENCIA UNA CALCIFICACIÓN REDONDEADA AISLADA EN LA MAMA IZQUIERDA.
IMÁGENES NODULARES CON CARACTERES GANGLIONARES EN AMBAS REGIONES PECTOAXILARES.
CONCLUSIÓN:
- CALCIFICACIÓN CON CARÁCTER BENIGNO EN LA MAMA IZQUIERDA.
- BI-RADS 2 (Según la ACR).
RECOMENDACIONES:
- SE SUGIERE CONTROLES SEGÚN CRITERIO DEL MÉDICO TRATANTE.